EDAD: 54 años
MOTIVO: Primer control mamográfico
HISTORIA FAMILIAR: No
TERAPIA HORMONAL: No
FUM: hace 5 años
HIJOS: 3

MAMOGRAFÍA DIGITALIZADA BILATERAL CRÁNEO-CAUDAL Y MEDIO LATERAL OBLÍCUAS
No se observan alteraciones cutáneas ni del pezón.
Las mamas están compuestas por sectores dispersos de densidad fibroglandular (ACR tipo b).
En la unión de cuadrantes externos, plano medio de la mama izquierda, se visualizan al menos tres pequeñas opacidades nodulares, superpuestas, que su conjunto miden aproximadamente 6 mm de diámetro mayor.
Se evidencian calcificaciones vasculares incipientes en ambas mamas y una calcificación anular en la mama derecha.
No se observan calcificaciones sospechosas de malignidad.
Las regiones pectoaxilares abarcadas se presentan libres.
No se cuenta con estudios previos para informe comparativo.
CONCLUSIÓN Y VALORACIÓN:
- Pequeñas opacidades nodulares, de aspecto benigno, en mama izquierda.
- Calcificaciones con caracteres benignos en ambas mamas.
- BI-RADS ® 2 (según la ACR).
RECOMENDACIONES:
- Se sugiere control mamográfico anual.